EDAD: 56 años
INDICACIÓN: Cuadrantectomía izquierda por Cancer
ANTECEDENTES FAMILIARES: Hermana(s)
TERAPIA HORMONAL: No
ÚLTIMA MENSTRUACIÓN: hace 11 años
NÚMERO DE HIJOS: 0

MAMOGRAFÍA DIGITALIZADA BILATERAL CRÁNEO-CAUDAL Y MEDIO LATERAL OBLÍCUAS
Mamas asimétricas, siendo la de menor tamaño la del lado izquierdo.
Las mamas son muy densas, lo que disminuye la sensibilidad mamográfica (tipo d).
En el CSE de la mama izquierda, se visualizan varias imágenes de densidad metálica, compatibles con clips quirúrgicos, y un área de distorsión parenquimatosa, a correlacionar con antecedente quirúrgico de la paciente.
En la mama derecha impresionan algunas opacidades nodulares ovaladas, isodensas y de márgenes oscurecidos, que miden entre 3 y 6 mm de diámetro mayor, no descritas en mamografía anterior.
Se evidencian calcificaciones anulares aisladas en ambas mamas y una calcificación grosera en la mama izquierda, con caracteres de quiste oleoso.
Imágenes nodulares con caracteres ganglionares, en ambas regiones pectoaxilares.
CONCLUSIÓN:
- Mamas densas.
- Área de distorsión parenquimatosa en mama izquierda, en relación a cambios posquirúrgicos.
- Opacidades nodulares en mama derecha, sin traducción ecográfica.
- Calcificaciones con caracteres benignos en ambas mamas.
- BI-RADS ® 2 (según la ACR).
RECOMENDACIONES:
- Se sugiere correlación con ecografía mamaria actualizada y control mamográfico anual.